Edad: 56 años
Indicación: Control
Antecedentes familiares: No
Tratamiento hormonal: No
Última menstruación: hace 8 años
Hijos: 2

MAMOGRAFÍA DIGITAL BILATERAL CRÁNEO-CAUDAL Y MEDIO LATERAL OBLÍCUAS
NO SE OBSERVAN ALTERACIONES CUTÁNEAS NI DEL PEZÓN.
LAS MAMAS ESTÁN COMPUESTAS POR SECTORES DISPERSOS DE DENSIDAD FIBROGLANDULAR (TIPO B).
EN EL CSE, PLANO MEDIO DE LA MAMA DERECHA, SE VISUALIZA UNA PEQUEÑA IMAGEN NODULAR OVALADA, ISODENSA, CIRCUNSCRITA, DE 5 MM DE DIÁMETRO MAYOR, CON CARACTERES DE GANGLIO LINFÁTICO INTRAMAMARIO.
NO SE OBSERVAN CALCIFICACIONES SOSPECHOSAS.
SE EVIDENCIAN CALCIFICACIONES VASCULARES INCIPIENTES EN AMBAS MAMAS.
IMAGEN NODULAR CON CARÁCTER GANGLIONAR EN LA REGIÓN PECTOAXILAR IZQUIERDA.
SIN CAMBIOS SIGNIFICATIVOS CON RESPECTO A MAMOGRAFÍA ANTERIOR.
CONCLUSIÓN:
- IMAGEN NODULAR CON CARÁCTER DE GLI EN LA MAMA DERECHA.
- CALCIFICACIONES CON CARACTERES BENIGNOS EN AMBAS MAMAS.
- BI-RADS 2 (Según la ACR).
RECOMENDACIONES:
- SE SUGIERE CONTROL MAMOGRÁFICO ANUAL.